Edad: 65 años
Motivo: Control
Historia familiar: No
Tratamiento hormonal: No
FUM: hace 10 años
Número de hijos: 4

MAMOGRAFÍA DIGITAL BILATERAL CRÁNEO-CAUDAL Y MEDIO LATERAL OBLÍCUAS
NO SE OBSERVAN ALTERACIONES CUTÁNEAS.
LAS MAMAS SE PRESENTAN HETEROGÉNEAMENTE DENSAS EN AMBAS REGIONES RETROAREOLARES, QUE PODRÍA OCULTAR ALGUNOS NÓDULOS PEQUEÑOS, EL RESTO DE LAS DOS MAMAS SE COMPONE PRINCIPALMENTE DE TEJIDO ADIPOSO (MAMAS TIPO C).
EN LA MAMA IZQUIERDA SE VISUALIZAN AL MENOS TRES IMÁGENES NODULARES OVALADAS, ISODENSAS, CIRCUNSCRITAS, QUE MIDEN ENTRE 3 Y 5 MM DE DIÀMETRO MAYOR, CON CARACTERES DE GANGLIOS LINFÀTICOS INTRAMAMARIOS.
SE EVIDENCIAN CALCIFICACIONES VASCULARES Y PUNTIFORMES AISLADAS EN AMBAS MAMAS Y ANULARES EN LA MAMA DERECHA.
IMÁGENES NODULARES CON CARACTERES GANGLIONARES EN AMBAS REGIONES PECTOAXILARES.
SIN CAMBIOS SIGNIFICATIVOS CON RESPECTO A MAMOGRAFÍAS ANTERIORES REALIZADAS EN EL 2019 Y 2020 EN ESTE MISMO SERVICIO.
CONCLUSIÓN:
- MAMAS CON ÁREAS DENSAS.
- IMÁGENES NODULARES CON CARACTERES DE GLI EN MAMA IZQUIERDA.
- CALCIFICACIONES CON CARACTERES BENIGNOS EN AMBAS MAMAS.
- BI-RADS 2 (Según la ACR).
RECOMENDACIONES:
- SE SUGIERE CORRELACIÓN CON ECOGRAFÍA MAMARIA DEBIDO AL PATRÓN MAMOGRÁFICO.